Edad: 47 años
Indicación: Control
Antecedentes familiares: Abuela(s)
Terapia hormonal: No
FUM: este mes
Número de hijos: 1
MAMOGRAFÍA DIGITALIZADA BILATERAL CRÁNEO-CAUDAL Y MEDIO LATERAL OBLÍCUAS
NO SE OBSERVAN ALTERACIONES CUTÁNEAS NI DEL PEZÓN.
LAS MAMAS SE PRESENTAN HETEROGÉNEAMENTE DENSAS QUE PODRÍAN OCULTAR ALGUNOS NÓDULOS PEQUEÑOS, OBSERVÁNDOSE MAYOR CONFLUENCIA ESTROMAL EN AMBOS CUADRANTES SUPEROEXTERNOS (MAMAS TIPO C).
EN EL CSE, PLANO MEDIO DE LA MAMA IZQUIERDA, SE VISUALIZA UNA IMAGEN NODULAR OVALADA, ISODENSA, CIRCUNSCRITA, DE 6 MM DE DIÁMETRO MAYOR, ASOCIADA A CALCIFICACIONES GROSERAS.
EN LA INCIDENCIA CC, REGIÓN EXTERNA, PLANO MEDIO, TAMBIÉN DE LA MAMA IZQUIERDA, IMPRESIONA UN ÁREA DE ASIMETRÍA, LA CUAL SE DISPERSA EN LA INCIDENCIA MLO, POR LO QUE PODRÍA CORRESPONDER A UNA SUPERPOSICIÓN ESTROMAL, Y REQUERIRÁ DE EVALUACIÓN COMPLEMENTARIA.
NO SE OBSERVAN CALCIFICACIONES SOSPECHOSAS.
SE EVIDENCIAN CALCIFICACIONES REDONDEADAS AISLADAS EN AMBAS MAMAS.
IMÁGENES NODULARES CON CARACTERES GANGLIONARES EN AMBAS REGIONES PECTOAXILARES.
CONCLUSIÓN:
- MAMAS CON ÁREAS DENSAS.
- IMAGEN COMPATIBLE CONFIBROADENOMA CALCIFICADO EN MAMA IZQUIERDA.
- ÁREA DE ASIMETRÍA EN MAMA IZQUIERDA.
- CALCIFICACIONES CON CARACTERES BENIGNOS EN AMBAS MAMAS.
- BI-RADS 0 (Según la ACR). Requerirá de estudio complementario.
RECOMENDACIONES:
- SE SUGIERE ECOGRAFÍA MAMARIA PARA POSTERIOR RECATEGORIZACIÓN.